Edad: 72 años
Motivo del estudio: Control
Antecedentes familiares: No
Tratamiento hormonal: No
Última menstruación: hace 24 años
Número de hijos: 8
MAMOGRAFÍA DIGITALIZADA BILATERAL CRÁNEO-CAUDAL Y MEDIO LATERAL OBLÍCUAS
No se observan alteraciones cutáneas. Impresiona pezón umbilicado bilateral.
Las mamas están compuestas por sectores dispersos de densidad fibroglandular (ACR tipo b).
En regiones retroareolares de ambas mamas, llaman la atención algunas opacidades nodulares ovaladas, isodensas y de márgenes oscurecidos, que miden entre 5 y 10 mm de diámetro mayor, ya visualizadas en mamografía anterior.
Se evidencian calcificaciones vasculares en ambas mamas.
No se visualizan calcificaciones sospechosas de malignidad.
Imágenes nodulares con caracteres ganglionares, en ambas regiones pectoaxilares.
IMPRESIÓN DIAGNÓSTICA Y VALORACIÓN:
- Opacidades nodulares retroareolares bilaterales, las cuales, según ecografía mamaria con la que contamos, corresponderían a formaciones nodulares intraductales, avasculares.
- Calcificaciones con caracteres benignos en ambas mamas.
- En confrontación mamográfica y ecográfica, corresponde a BI-RADS ® 2 (según la ACR).
RECOMENDACIONES:
- Se sugiere correlación con ecografía mamaria actualizada y control mamográfico anual.